Edad: 41 años
Motivo del estudio: Control
Historia familiar: No
Tratamiento hormonal: No
Última menstruación: este mes
Número de hijos: 2
MAMOGRAFÍA DIGITALIZADA BILATERAL CRÁNEO-CAUDAL Y MEDIO LATERAL OBLÍCUAS
No se observan alteraciones cutáneas ni del pezón.
Las mamas son muy densas, lo que disminuye la sensibilidad mamográfica (tipo d).
No se observan calcificaciones sospechosas.
Se evidencian calcificaciones puntiformes aisladas en ambas mamas.
Imágenes nodulares con caracteres ganglionares, en ambas regiones pectoaxilares.
Sin cambios significativos con respecto a mamografía anterior.
CONCLUSIÓN:
- Mamas densas.
- Calcificaciones con caracteres benignos en ambas mamas.
Ecografía mamaria previa informa quistes simples dispersos en ambas mamas.
- Bi-rads 2 (según la ACR).
RECOMENDACIONES:
- Se sugiere control anual.